EDAD: 43 años
MOTIVO DEL ESTUDIO: Control
HISTORIA FAMILIAR: No
TERAPIA HORMONAL: No
ÚLTIMA MENSTRUACIÓN: el mes pasado
NÚMERO DE HIJOS: 2
MAMOGRAFÍA DIGITALIZADA BILATERAL CRÁNEO-CAUDAL Y MEDIO LATERAL OBLÍCUAS
NO SE OBSERVAN ALTERACIONES CUTÁNEAS NI DEL PEZÓN.
LAS MAMAS ESTÁN COMPUESTAS POR SECTORES DISPERSOS DE DENSIDAD FIBROGLANDULAR (MAMAS TIPO B).
EN LA INCIDENCIA MLO, REGIÓN SUPERIOR, PLANO POSTERIOR DE LA MAMA IZQUIERDA, SE VISUALIZA UNA IMAGEN NODULAR OVALADA, ISODENSA, CIRCUNSCRITA, DE 6 MM DE DIÁMETRO MAYOR, CON CARACTERES DE GANGLIO LINFÁTICO INTRAMAMARIO.
NO SE OBSERVAN CALCIFICACIONES SOSPECHOSAS.
LAS REGIONES PECTOAXILARES ABARCADAS SE PRESENTAN LIBRES.
CONCLUSIÓN:
- IMAGEN NODULAR CON CARÁCTER DE GLI EN MAMA IZQUIERDA.
- BI-RADS 2 (Según la ACR).
RECOMENDACIONES:
- SE SUGIERE CORRELACIÓN CON ECOGRAFÍA MAMARIA Y CONTROL MAMOGRÁFICO ANUAL.